Edad: 38 años
Motivo: Primer control mamográfico
Antecedentes familiares: No
Tratamiento hormonal: ACO y T4
Número de hijos: 2
MAMOGRAFÍA DIGITALIZADA BILATERAL CRÁNEO-CAUDAL Y MEDIO LATERAL OBLÍCUAS
No se observan alteraciones cutáneas ni del pezón.
Las mamas se presentan heterogéneamente densas que podría ocultar algunos nódulos pequeños (ACR tipo c).
En el CSE, plano posterior de ambas mamas, se visualizan dos imágenes nodulares ovaladas, isodensas, circunscritas, de 5 mm de diámetro mayor cada una, con caracteres de ganglios linfáticos intramamarios.
No se observan calcificaciones sospechosas.
Imágenes nodulares con caracteres ganglionares en ambas regiones pectoaxilares.
CONCLUSIÓN:
- Mamas con áreas densas.
- Imágenes nodulares con caracteres de GLI en ambas mamas.
- BI-RADS ® 2 (según la ACR).
RECOMENDACIONES:
- Se sugiere correlación con ecografía mamaria debido al patrón mamográfico.